EDAD: 64 años
INDICACIÓN: Pcte refiere cirugía por nódulos
HISTORIA FAMILIAR: No
TERAPIA HORMONAL: No
ÚLTIMA MENSTRUACIÓN: hace 14 años
NÚMERO DE HIJOS: 0

MAMOGRAFÍA DIGITAL BILATERAL CRÁNEO-CAUDAL Y MEDIO LATERAL OBLÍCUAS
LAS MAMAS SE PRESENTAN HETEROGÉNEAMENTE DENSAS QUE PODRÍA OCULTAR ALGUNOS NÓDULOS PEQUEÑOS (MAMAS TIPO C).-
EN AMBAS MAMAS IMPRESIONAN ALGUNAS IMÁGENES NODULARES OVALADAS, ISODENSAS Y DE MÁRGENES OSCURECIDOS, DOS DE ELLAS, LAS DE MEJOR DELIMITACIÓN Y MAYOR TAMAÑO, SE OBSERVAN EN LA UNIÓN DE CUADRANTES INTERNOS, PLANO POSTERIOR DE LA MAMA IZQUIERDA, MIDIENDO 10 MM DE DIÁMETRO MAYOR APROXIMADAMENTE CADA UNA, AMBAS ASOCIADAS A CALCIFICACIONES GROSERAS (FIBROADENOMAS INVOLUTIVOS CALCIFICADOS?).-
NO SE OBSERVAN  CALCIFICACIONES SOSPECHOSAS.-
SE EVIDENCIAN CALCIFICACIONES REDONDEADAS Y PUNTIFORMES AISLADAS EN AMBAS MAMAS.-
IMÁGENES NODULARES CON CARACTERES GANGLIONARES EN AMBAS REGIONES PECTOAXILARES.-
CONCLUSIÓN:
- MAMAS CON ÁREAS DENSAS.-
- IMÁGENES NODULARES DE NATURALEZA A DETERMINAR EN AMBAS MAMAS.-
- CALCIFICACIONES CON CARACTERES BENIGNOS EN AMBAS MAMAS.-
- BI-RADS 0 (Según la ACR). Requerirá de imágenes adicionales.-
RECOMENDACIONES:
- SE SUGIERE ECOGRAFÍA MAMARIA Y COMPARACIÓN CON ESTUDIOS PREVIOS PARA POSTERIOR RECATEGORIZACIÓN.-